Edad: 55 años
Indicación: Nódulo palpable en mama derecha
Antecedentes familiares: No
Tratamiento hormonal: No
FUM: hace 10 años

MAMOGRAFÍA DIGITALIZADA BILATERAL CRÁNEO-CAUDAL Y MEDIO LATERAL OBLÍCUAS
No se observan alteraciones cutáneas ni del pezón.
Las mamas están compuestas por tejido adiposo casi en su totalidad (ACR tipo a).
En la incidencia MLO, región superior, plano posterior de la mama derecha, se visualiza un área de asimetría, de aspecto nodular, de 14 mm de diámetro, la cual requerirá de evaluación complementaria.
No se evidencian calcificaciones sospechosas de malignidad.
Imágenes nodulares con caracteres ganglionares, en ambas regiones pectoaxilares.
No se cuenta con estudios previos para informe comparativo.
CONCLUSIÓN Y VALORACIÓN:
- Asimetría nodular en mama derecha.
- BI-RADS ® 0 (según la ACR).
RECOMENDACIONES:
- Se sugiere ecografía mamaria para posterior recategorización.